Edad: 38 años
Motivo del estudio: Control
Antecedentes familiares: Prima(s)
Terapia hormonal: No
Última menstruación: el mes pasado
Número de hijos: 0

MAMOGRAFÍA DIGITALIZADA BILATERAL CRÁNEO-CAUDAL Y MEDIO LATERAL OBLÍCUAS
No se observan alteraciones cutáneas ni del pezón.
Las mamas están compuestas por tejido adiposo casi en su totalidad (ACR tipo a).
No se visualizan calcificaciones sospechosas de malignidad.
Se evidencia una calcificación redondeada aislada en la mama izquierda.
Imágenes nodulares con caracteres ganglionares en la región pectoaxilar izquierda.
Sin cambios significativos con respecto a mamografía anterior.
CONCLUSIÓN:
- Calcificación con carácter benigno en la mama izquierda.
- BI-RADS ® 2 (según la ACR).
RECOMENDACIONES:
- Se sugiere controles según criterio del médico tratante.